EDAD: 62 años
MOTIVO DEL ESTUDIO: Primer control
ANTECEDENTES FAMILIARES: Prima(s)
TRATAMIENTO HORMONAL: No
ÚLTIMA MENSTRUACIÓN: hace 12 años
NÚMERO DE HIJOS: 6
MAMOGRAFÍA DIGITAL BILATERAL CRÁNEO-CAUDAL Y MEDIO LATERAL OBLÍCUAS
NO SE OBSERVAN ALTERACIONES CUTÁNEAS NI DEL MAMELÓN.-
LAS MAMAS ESTÁN COMPUESTAS POR TEJIDO ADIPOSO CASI EN SU TOTALIDAD (TIPO A).
NO SE OBSERVAN CALCIFICACIONES SOSPECHOSAS.
SE EVIDENCIAN CALCIFICACIONES VASCULARES Y PUNTIFORMES AISLADAS EN AMBAS MAMAS.-
LAS REGIONES PECTOAXILARES ABARCADAS SE PRESENTAN LIBRES.
CONCLUSIÓN:
- CALCIFICACIONES CON CARACTERES BENIGNOS EN AMBAS MAMAS.-
- BI-RADS 2 (Según la ACR).
RECOMENDACIONES:
- SE SUGIERE CONTROL ANUAL.